Edad: 46 años
Motivo: Primer control mamográfico
Historia familiar: No
Tratamiento hormonal: ACO
Última menstruación: el mes pasado
Hijos: 2
MAMOGRAFÍA DIGITALIZADA BILATERAL CRÁNEO-CAUDAL Y MEDIO LATERAL OBLÍCUAS
No se observan alteraciones cutáneas ni del pezón.
Las mamas se presentan heterogéneamente densas que podría ocultar algunos nódulos pequeños (ACR tipo c).
En la incidencia MLO de la mama derecha, impresionan algunas áreas de asimetría, de aspecto nodular, una de ellas asociada a calcificaciones, las cuales requerirán de evaluación complementaria.
Se evidencian calcificaciones vasculares incipientes en ambas mamas.
Imágenes nodulares con caracteres ganglionares en ambas regiones pectoaxilares.
No se cuenta con estudios previos para informe comparativo.
CONCLUSIÓN Y VALORACIÓN:
- Mamas con áreas densas.
- Asimetrías nodulares en mama derecha.
- Calcificaciones en ambas mamas.
- BI-RADS ® 0 (según la ACR).
RECOMENDACIONES:
- Se sugiere ecografía mamaria para posterior recategorización.